Edad: 44 años
Motivo: Control
Historia familiar: No
Terapia hormonal: No
Última menstruación: hace 7 años
Número de hijos: 1

MAMOGRAFÍA DIGITAL BILATERAL CRÁNEO-CAUDAL Y MEDIO LATERAL OBLÍCUAS
NO SE OBSERVAN ALTERACIONES CUTÁNEAS NI DEL MAMELÓN.-
LAS MAMAS SE PRESENTAN HETEROGÉNEAMENTE DENSAS, QUE PODRÍA OCULTAR ALGUNOS NÓDULOS PEQUEÑOS (MAMAS TIPO C).-
EN AMBAS MAMAS IMPRESIONAN ALGUNAS OPACIDADES NODULARES OVALADAS, ISODENSAS Y DE MÁRGENES OSCURECIDOS DEBIDO A LA SUPERPOSICIÓN DE TEJIDO GLANDULAR MAMARIO, POR LO QUE REQUERIRÁN DE EVALUACIÓN ECOGRÁFICA COMPLMENTARIA.-
SE OBSERVAN  CALCIFICACIONES PUNTIFORMES AISLADAS EN AMBAS MAMAS.-
NO SE EVIDENCIAN CALCIFICACIONES SOSPECHOSAS.-
IMÁGENES NODULARES CON CARACTERES GANGLIONARES EN AMBAS REGIONES PECTOAXILARES.-
CONCLUSIÓN:
- MAMAS CON ÁREAS DENSAS.-
- OPACIDADES NODULARES DE NATURALEZA A DETERMINAR EN AMBA SMAMAS.-
- CALCIFICACIONES CON CARACTERES BENIGNOS EN AMBAS MAMAS.-
- BI-RADS 0 (Según la ACR). Requerirá de estudio complementario.-
RECOMENDACIONES:
- SE SUGIERE ECOGRAFÍA MAMARIA PARA POSTERIOR RECATEGORIZACIÓN.-